Edad: 59 años
Motivo del estudio: Control
Antecedentes familiares: Tía(s)
Terapia hormonal: No
FUM: hace 4 años
Hijos: 5

MAMOGRAFÍA DIGITAL BILATERAL CRÁNEO-CAUDAL Y MEDIO LATERAL OBLÍCUAS
NO SE OBSERVAN ALTERACIONES CUTÁNEAS. IMPRESIONA PEZÓN UMBILICADO BILATERAL.
LAS MAMAS ESTÁN COMPUESTAS POR SECTORES DISPERSOS DE DENSIDAD FIBROGLANDULAR (MAMAS TIPO B).
EN EL CSE, PLANO MEDIO DE LA MAMA DERECHA SE VISUALIZA UNA PEQUEÑA IMAGEN NODULAR OVALADA, ISODENSA, CIRCUNSCRIPTA, DE 4 MM DE DIÁMETRO MAYOR, CON CARACTERES DE GANGLIO LINFÁTICO INTRAMAMARIO.
NO SE OBSERVAN CALCIFICACIONES SOSPECHOSAS.
SE EVIDENCIAN CALCIFICACIONES VASCULARES INCIPIENTES Y PUNTIFORMES AISLADAS EN AMBAS MAMAS.
LAS REGIONES PECTOAXILARES ABARCADAS SE PRESENTAN LIBRES.
EN ESTUDIO ACTUAL SE OBSERVA UNA LIGERA DISMINUCIÓN DE LA DENSIDAD MAMARIA EN COMPARACIÓN CON MAMOGRAFÍAS ANTERIORES REALIZADAS EN EL 2018 Y 2019 EN ESTE MISMO SERVICIO.
CONCLUSIÓN:
- IMAGEN NODULAR CON CARÁCTER DE GLI EN MAMA DERECHA.
- CALCIFICACIONES CON CARACTERES BENIGNOS EN AMBAS MAMAS.
- BI-RADS 2 (Según la ACR).
RECOMENDACIONES:
- SE SUGIERE CONTROL MAMOGRÁFICO ANUAL.